Edad: 57 años
Motivo del estudio: Control
Historia familiar: Madre
Terapia hormonal: No
FUM: hace 7 años
Número de hijos: 4
MAMOGRAFÍA DIGITAL BILATERAL CRÁNEO-CAUDAL Y MEDIO LATERAL OBLÍCUAS
NO SE OBSERVAN ALTERACIONES CUTÁNEAS NI DEL MAMELÓN.
LAS MAMAS ESTÁN COMPUESTAS POR SECTORES DISPERSOS DE DENSIDAD FIBROGLANDULAR (MAMAS TIPO B).
NO SE OBSERVAN CALCIFICACIONES SOSPECHOSAS.
SE VISUALIZAN CALCIFICACIONES PUNTIFORMES AISLADAS EN AMBAS MAMAS.
IMÁGENES NODULARES CON CARACTERES GANGLIONARES EN AMBAS REGIONES PECTOAXILARES.
SIN CAMBIOS SIGNIFICATIVOS CON RESPECTO A MAMOGRAFÍA ANTERIOR REALIZADA EN FECHA 05-05-21 EN ESTE MISMO SERVICIO.
CONCLUSIÓN:
- CALCIFICACIONES CON CARACTERES BENIGNOS EN AMBAS MAMAS.
- BI-RADS 2 (Según la ACR).
RECOMENDACIONES:
- SE SUGIERE CORRELACIÓN CON ECOGRAFÍA MAMARIA Y CONTROL MAMOIGRÁSFICO ANUAL.